EDAD: 49 años
MOTIVO: Control
HISTORIA FAMILIAR: Prima(s)
TRATAMIENTO HORMONAL: No
ÚLTIMA MENSTRUACIÓN: hace 2 años
HIJOS: 1
MAMOGRAFÍA DIGITAL BILATERAL CRÁNEO-CAUDAL Y MEDIO LATERAL OBLÍCUAS
NO SE OBSERVAN ALTERACIONES CUTÁNEAS NI DEL MAMELÓN.
LAS MAMAS SON MUY DENSAS, LO QUE DISMINUYE LA SENSIBILIDAD MAMOGRÁFICA (MAMAS TIPO D).
NO SE OBSERVAN CALCIFICACIONES SOSPECHOSAS.
SE VISUALIZAN CALCIFICACIONES PUNTIFORMES AISLADAS EN AMBAS MAMAS.
IMAGEN NODULAR VISUALIZADA PARCIALMENTE, CON CARÁCTER GANGLIONAR, EN LA REGIÓN PECTOAXILAR DERECHA.
SIN CAMBIOS SIGNIFICATIVOS CON RESPECTO A MAMOGRAFÍA ANTERIOR REALIZADA EN FECHA 02-11-18.
CONCLUSIÓN:
- MAMAS DENSAS.
- CALCIFICACIONES CON CARACTERES BENIGNOS EN AMBAS MAMAS.
- BI-RADS 2 (Según la ACR).
RECOMENDACIONES:
- SE SUGIERE ECOGRAFÍA MAMARIA DEBIDO AL PATRÓN MAMOGRÁFICO.